EDAD: 41 años
INDICACIÓN: Control
HISTORIA FAMILIAR: No
TRATAMIENTO HORMONAL: No
ÚLTIMA MENSTRUACIÓN: este mes
MAMOGRAFÍA DIGITALIZADA BILATERAL CRÁNEO-CAUDAL Y MEDIO LATERAL OBLÍCUAS
NO SE OBSERVAN ALTERACIONES CUTÁNEAS NI DEL PEZÓN.
LAS MAMAS SE PRESENTAN HETEROGÉNEAMENTE DENSAS QUE PODRÍA OCULTAR ALGUNOS NÓDULOS PEQUEÑOS (MAMAS TIPO C).
EN LA UNIÓN DE CUADRANTES, PLANO MEDIO DE LA MAMA IZQUIERDA, IMPRESIONA UNA OPACIDAD NODULAR REDONDEADA, ISODENSA Y DE MÁRGENES OSCURECIDOS, QUE MIDE 5 MM DE DIÁMETRO.
NO SE OBSERVAN CALCIFICACIONES SOSPECHOSAS.
IMÁGENES NODULARES CON CARACTERES GANGLIONARES EN AMBAS REGIONES PECTOAXILARES.
CONCLUSIÓN:
- MAMAS CON ÁREAS DENSAS.
- OPACIDAD NODULAR DE NATURALEZA A DETERMINAR EN MAMA IZQUIERDA.
- BI-RADS 0 (Según la ACR). Requerirá de estudio complementario.
RECOMENDACIONES:
- SE SUGIERE ECOGRAFÍA MAMARIA PARA POSTERIOR RECATEGORIZACIÓN.